Edad: 48 años
Motivo: Área de asimetría focal en mama derecha por mamografía
Historia familiar: No
Terapia hormonal: No
Última menstruación: hace 6 años
Hijos: 2

MAMOGRAFÍA DIGITALIZADA BILATERAL CRÁNEO-CAUDAL Y MEDIO LATERAL OBLÍCUAS
No se observan alteraciones cutáneas ni del pezón.
Las mamas se presentan heterogéneamente densas que podría ocultar algunos nódulos pequeños, observándose mayor confluencia estromal en ambos cuadrantes superoexternos (mamas tipo c).
No se observan calcificaciones sospechosas.
Imágenes nodulares visualizados parcialmente, con caracteres ganglionares, en ambas regiones pectoaxilares.
En estudio actual no delimitamos área de asimetría en mama derecha, descrita en mamografías anteriores.
CONCLUSIÓN:
- Mamas con áreas densas.
- Bi-rads 1 (según la ACR).
RECOMENDACIONES:
- Se sugiere correlación con ecografía mamaria debido al patrón mamográfico y al antecedente de la paciente y control mamográfico anual.